Edad: 81 años
Motivo del estudio: Control
Historia familiar: No
Tratamiento hormonal: No
FUM: hace 26 años

MAMOGRAFÍA DIGITALIZADA BILATERAL CRÁNEO-CAUDAL Y MEDIO LATERAL OBLÍCUAS
No se observan alteraciones cutáneas ni del pezón.
Las mamas están compuestas por sectores dispersos de densidad fibroglandular (ACR tipo b).
En ambas mamas impresionan algunas opacidades nodulares, las cuales, según la ectoscopía, corresponderían a nevus cutáneos.
No se visualizan calcificaciones sospechosas de malignidad.
Se evidencian calcificaciones vasculares en ambas mamas.
Imágenes nodulares con caracteres ganglionares en ambas regiones pectoaxilares, algunos parcialmente visualizados.
Sin cambios significativos con respecto a mamografía anterior.
CONCLUSIÓN Y VALORACIÓN:
- Calcificaciones con caracteres benignos en ambas mamas.
- BI-RADS ® 2 (según la ACR).
RECOMENDACIONES:
- Se sugiere controles según criterio del médico tratante.